Edad: 58 años
Indicación: Control
Antecedentes familiares: No
Tratamiento hormonal: No
Última menstruación: hace 4 años
Hijos: 6

MAMOGRAFÍA DIGITALIZADA BILATERAL CRÁNEO-CAUDAL Y MEDIO LATERAL OBLÍCUAS
No se observan alteraciones cutáneas ni del pezón.
Las mamas están compuestas por sectores dispersos de densidad fibroglandular (ACR tipo b).
En el CSE, plano medio de la mama derecha, se visualiza una imagen nodular ovalada, isodensa, circunscrita, de 6 mm de diámetro mayor, no descrita en mamografía anterior.
En el CSE, plano medio de la mama izquierda, impresiona un área de asimetría focal, la cual podría corresponder a una superposición estromal.
Se evidencian calcificaciones vasculares incipientes y redondeadas aisladas en ambas mamas.
No se visualizan calcificaciones sospechosas de malignidad.
Imágenes nodulares con caracteres ganglionares, en ambas regiones pectoaxilares.
Ecografía mamaria con la que contamos informa mamas ecográficamente normales.
CONCLUSIÓN Y VALORACIÓN:
- Imagen nodular en mama derecha y área de asimetría focal en mama izquierda, sin traducción ecográfica.
- Calcificaciones con caracteres benignos en ambas mamas.
- BI-RADS ® 2 (según la ACR).
RECOMENDACIONES:
- Se sugiere correlación con ecografía mamaria actualizada y control mamográfico anual.